Edad: 60 años
Indicación: Nódulo palpable en mama derecha
Historia familiar: Hermana(s)
Terapia hormonal: T4
Última menstruación: hace 20 años
Hijos: 2

MAMOGRAFÍA DIGITALIZADA BILATERAL CRÁNEO-CAUDAL Y MEDIO LATERAL OBLÍCUAS
Las mamas están compuestas por sectores dispersos de densidad fibroglandular (ACR tipo b).
En la región retroareolar de la mama derecha, se visualiza una imagen nodular irregular, hiperdensa y margen indistinto, de aproximadamente 10 mm de diámetro, asociada a calcificaciones agrupadas.
Se evidencian calcificaciones vasculares incipientes y puntiformes en ambas mamas.
Imágenes nodulares con caracteres ganglionares en ambas regiones pectoaxilares.
CONCLUSIÓN:
- Imagen nodular retroareolar sospechosa en mama derecha.
- BI-RADS ® 5 (según la ACR).
RECOMENDACIONES:
- Se sugiere ecografía mamaria y caracterización histológica de la lesión.